Edad: 50 años
Indicación: Primer control mamográfico
Antecedentes familiares: No
Tratamiento hormonal: No
Última menstruación: este mes
Número de hijos: 1
MAMOGRAFÍA DIGITALIZADA BILATERAL CRÁNEO-CAUDAL Y MEDIO LATERAL OBLÍCUAS
No se observan alteraciones cutáneas ni del pezón.
Las mamas están compuestas por sectores dispersos de densidad fibroglandular (mamas tipo b).
En el CSE, plano medio de la mama izquierda, se visualiza una imagen nodular ovalada, isodensa, circunscrita, de 6 mm de diámetro mayor (¿ganglio linfático intramamario?).
No se observan calcificaciones sospechosas.
Se evidencian calcificaciones puntiformes aisladas en ambas mamas.
Imágenes nodulares con caracteres ganglionares en ambas regiones pectoaxilares.
CONCLUSIÓN:
- Imagen nodular de naturaleza a determinar en la mama izquierda.
- Calcificaciones con caracteres benignos en ambas mamas.
- BI-RADS ® 0 (según la ACR). Requerirá de estudio complementario.
RECOMENDACIONES:
- Se sugiere ecografía mamaria para posterior recategorización.